EDAD: 59 años
MOTIVO DEL ESTUDIO: Control
HISTORIA FAMILIAR: No
TERAPIA HORMONAL: No
ÚLTIMA MENSTRUACIÓN: hace 4 años
HIJOS: 4

MAMOGRAFÍA DIGITAL BILATERAL CRÁNEO-CAUDAL Y MEDIO LATERAL OBLÍCUAS
No se observan alteraciones cutáneas ni del pezón.
Las mamas están compuestas por sectores dispersos de densidad fibroglandular (mamas tipo b).
En el CII, plano medio de la mama derecha, se visualiza una imagen nodular ovalada, isodensa, circunscrita, de 7 mm de diámetro mayor, ya visualizada en mamografía anterior y la cual no presenta cambios significativos.
No se observan calcificaciones sospechosas.
Se evidencia una calcificación anular en la mama derecha.
Imágenes nodulares con caracteres ganglionares en ambas regiones pectoaxilares.
Región pectoaxilar derecha ligeramente prominente, a expensas de tejido adiposo.
CONCLUSIÓN:
- Imagen nodular en mama derecha, sin traducción ecográfica.
- Calcificación con carácter benigno en mama derecha.
Ecografía mamaria previa informa signos leves de mastitis izquierda.
- Bi-rads 2 (según la ACR).
RECOMENDACIONES:
- Se sugiere correlación con ecografía mamaria actualizada y control mamográfico anual.